EDAD: 45 años
MOTIVO DEL ESTUDIO: Implante mamario bilateral
HISTORIA FAMILIAR: Madre
TRATAMIENTO HORMONAL: No
FUM: hace 7 años
HIJOS: 2

MAMOGRAFÍA DIGITAL BILATERAL CRÁNEO-CAUDAL Y MEDIO LATERAL OBLÍCUAS
Mamas con prótesis de ubicación retropectoral.
Las mamas están compuestas por sectores dispersos de densidad fibroglandular (ACR tipo b).
Los implantes se presentan íntegros, sin deformaciones ni desplazamientos.
No se evidencian calcificaciones sospechosas.
Se visualizan calcificaciones redondeadas aisladas en ambas mamas.
Imágenes nodulares con caracteres ganglionares en ambas regiones pectoaxilares.
Sin cambios significativos con respecto a mamografía anterior.
CONCLUSIÓN Y VALORACIÓN:
-   Mamas con prótesis.
-  Calcificaciones con caracteres benignos en ambas mamas.
-  BI-RADS 2 (Según la ACR).
RECOMENDACIONES:
- Se sugiere correlación con ecografía mamaria y control mamográfico anual.